Edad: 61 años
Motivo del estudio: Control
Antecedentes familiares: No
Tratamiento hormonal: No
FUM: hace 10 años
Hijos: 5

MAMOGRAFÍA DIGITALIZADA BILATERAL CRÁNEO-CAUDAL Y MEDIO LATERAL OBLÍCUAS
No se observan alteraciones cutáneas ni del pezón.
Las mamas están compuestas por sectores dispersos de densidad fibroglandular (mamas tipo b).
En ambas mamas impresionan algunas pequeñas opacidades nodulares ovaladas, isodensas y de márgenes oscurecidos, que miden entre 3 y 5 mm de diámetro mayor.
No se observan calcificaciones sospechosas.
Se visualizan calcificaciones vasculares incipientes y puntiformes aisladas en ambas mamas.
Imágenes nodulares con caracteres ganglionares en la región pectoaxilar derecha.
CONCLUSIÓN:
- Opacidades nodulares de naturaleza a determinar en ambas mamas.
- Calcificaciones con caracteres benignos en ambas mamas.
- BI-RADS ® 0 (según la ACR). Requerirá de estudio complementario.
RECOMENDACIONES:
- Se sugiere ecografía mamaria para posterior recategorización.